Edad: 42 años
Motivo: Control
Antecedentes familiares: No
Tratamiento hormonal: ACO
FUM: este mes
Hijos: 1

MAMOGRAFÍA DIGITAL BILATERAL CRÁNEO-CAUDAL Y MEDIO LATERAL OBLÍCUAS
NO SE OBSERVAN ALTERACIONES CUTÁNEAS NI DEL MAMELÓN.
LAS MAMAS SE PRESENTAN HETEROGÉNEAMENTE DENSAS QUE PODRÍA OCULTAR ALGUNOS NÓDULOS PEQUEÑOS (MAMAS TIPO C).
EN EL PLANO POSTERIOR DE LA MAMA IZQUIERDA, SE VISUALIZAN DOS IMÁGENES NODULARES OVALADAS, ISODENSAS Y DE MÁRGENES OSCURECIDOS, UNA EN EL CII, DE 9 MM Y LA OTRA, EN LA INCIDENCIA MLO, REGIÓN SUPERIOR, DE 13 MM DE DIÁMETRO MAYOR, LAS CUALES REQUERIRÁN DE EVALUACIÓN ECOGRÁFICA.
NO SE OBSERVAN CALCIFICACIONES SOSPECHOSAS.
SE EVIDENCIAN CALCIFICACIONES PUNTIFORMES AISLADAS EN AMBAS MAMAS.
IMÁGENES NODULARES CON CARACTERES GANGLIONARES EN LA REGIÓN PECTOAXILAR IZQUIERDA.
EN ESTUDIO ACTUAL SE OBSERVAN IMÁGENES NODULARES EN MAMA IZQUIERDA, NO DELIMITADAS EN MAMOGRAFÍAS ANTERIORES DEL 2019 Y 2020.
CONCLUSIÓN:
- MAMAS CON ÁREAS DENSAS.
- IMÁGENES NODULARES DE NATURALEZA A DETERMINAR EN MAMA IZQUIERDA.
- CALCIFICACIONES CON CARACTERES BENIGNOS EN AMBAS MAMAS.
- BI-RADS 0 (Según la ACR). Requerirá de estudio complementario.
RECOMENDACIONES:
- SE SUGIERE ECOGRAFÍA MAMARIA PARA POSTERIOR RECATEGORIZACIÓN.